Edad: 65 años
Motivo del estudio: Control
Antecedentes familiares: Hermana(s)
Tratamiento hormonal: No
Número de hijos: 9
MAMOGRAFÍA DIGITAL BILATERAL CRÁNEO-CAUDAL Y MEDIO LATERAL OBLÍCUAS
NO SE OBSERVAN ALTERACIONES CUTÁNEAS NI DEL MAMELÓN.
LAS MAMAS ESTÁN COMPUESTAS POR SECTORES DISPERSOS DE DENSIDAD FIBROGLANDULAR, OBSERVÁNDOSE MAYOR CONFLUENCIA ESTROMAL EN AMBAS REGIONES RETROAREOLARES (MAMAS TIPO B).
EN EL CSE, PLANO POSTERIOR DE LA MAMA DERECHA, SE VISUALIZA UNA IMAGEN NODULAR OVALADA, ISODENSA, CIRCUNSCRITA, DE 6 MM DE DIÁMETRO MAYOR, CON CARACTERES DE GANGLIO LINFÁTICO INTRAMAMARIO.
EN LA UNIÓN DE CUADRANTES, PLANO MEDIO TAMBIÉN DE LA MAMA DERECHA, IMPRESIONA OTRA IMAGEN NODULAR OVALADA, ISODENSA Y DE MÁRGENES OSCURECIDOS, DE 8 MM DE DIÁMETRO MAYOR, LA CUAL REQUERIRÁ DE EVALUACIÓN ECOGRÁFICA
NO SE OBSERVAN CALCIFICACIONES SOSPECHOSAS.
SE EVIDENCIAN CALCIFICACIONES PUNTIFORMES AISLADAS EN AMBAS MAMAS.
IMÁGENES NODULARES CON CARACTERES GANGLIONARES, EN AMBAS REGIONES PECTOAXILARES.
CONCLUSIÓN:
- IMAGEN NODULAR CON CARÁCTER DE GLI EN MAMA DERECHA.
- IMAGEN NODULAR DE NATURALEZA A DETERMINAR EN MAMA DERECHA.
- CALCIFICACIONES CON CARACTERES BENIGNOS EN AMBAS MAMAS.
- BI-RADS 0 (Según la ACR). Requerirá de estudio complementario.
RECOMENDACIONES:
- SE SUGIERE ECOGRAFÍA MAMARIA PARA POSTERIOR RECATEGORIZACIÓN.